Edad: 53 años
Indicación: Control
Antecedentes familiares: No
Terapia hormonal: No
FUM: hace 3 años
Número de hijos: 2

MAMOGRAFÍA DIGITAL BILATERAL CRÁNEO-CAUDAL Y MEDIO LATERAL OBLÍCUAS
NO SE OBSERVAN ALTERACIONES CUTÁNEAS NI DEL MAMELÓN.
LAS MAMAS ESTÁN COMPUESTAS POR SECTORES DISPERSOS DE DENSIDAD FIBROGLANDULAR (TIPO B).
NO SE OBSERVAN CALCIFICACIONES SOSPECHOSAS.
IMÁGENES NODULARES VISUALIZADOS PARCIALMENTE, CON CARACTERES GANGLIONARES, EN LA REGIÓN PECTOAXILAR DERECHA.
CONCLUSIÓN:
- MAMOGRAFÍA DENTRO DE LOS PARÁMETROS NORMALES PARA LA EDAD DE LA PACIENTE.
- BI-RADS 1 (Según la ACR).
RECOMENDACIONES:
- SE SUGIERE CONTROLES HABITUALES.